Edad: 65 años
Motivo: Prótesis mamaria
Historia familiar: No
Terapia hormonal: No
Última menstruación: hace 17 años
Número de hijos: 0

MAMOGRAFÍA DIGITALIZADA BILATERAL CRÁNEO-CAUDAL Y MEDIO LATERAL OBLÍCUA
Mamas con prótesis de ubicación retropectoral.
Las mamas están compuestas por sectores dispersos de densidad fibroglandular (mamas tipo b).
Los implantes se presentan íntegros, sin deformaciones ni desplazamientos.
No se observan calcificaciones sospechosas.
Se visualizan calcificaciones vasculares incipientes y puntiformes aisladas en ambas mamas.
Las regiones pectoaxilares abarcadas se presentan libres.
CONCLUSIÓN:
-   MAMAS CON PROTESIS.
-   CALCIFICACIONES CON CARACTERES BENIGNOS.
-  BI-RADS 2 (Según la ACR).
RECOMENDACIONES:
- SUEGERIMOS COMPLEMENTAR EL ESTUDIO CON ECOGRAFÍA MAMARIA Y CONTROL MAMOGRÁFICO ANUAL.